Edad: 53 años
Indicación: Control
Antecedentes familiares: Hermana(s)
Terapia hormonal: No
FUM: hace 5 años
Número de hijos: 4
MAMOGRAFÍA DIGITAL BILATERAL CRÁNEO-CAUDAL Y MEDIO LATERAL OBLÍCUAS
LAS MAMAS ESTÁN COMPUESTAS POR SECTORES DISPERSOS DE DENSIDAD FIBROGLANDULAR (MAMAS TIPO B).
NO SE OBSERVAN CALCIFICACIONES SOSPECHOSAS.
SE VISUALIZAN CALCIFICACIONES PUNTIFORMES AISLADAS EN AMBAS MAMAS.
IMAGEN NODULAR CON CARÁCTER GANGLIONAR EN LA REGIÓN PECTOAXILAR DERECHA.
CONCLUSIÓN:
- CALCIFICACIONES CON CARACTERES BENIGNOS EN AMBAS MAMAS.
- BI-RADS 2 (Según la ACR).
RECOMENDACIONES:
- SE SUGIERE CORRELACIÓN CON ECOGRAFÍA MAMARIA Y CONTROL MAMOGRÁFICO ANUAL.